EDAD: 52 años
INDICACIÓN: Control
ANTECEDENTES FAMILIARES: Sobrina
TRATAMIENTO HORMONAL: No
FUM: este mes
HIJOS: 3

MAMOGRAFÍA DIGITALIZADA BILATERAL CRÁNEO-CAUDAL Y MEDIO LATERAL OBLÍCUAS
No se observan alteraciones cutáneas ni del pezón.
Las mamas están compuestas por sectores dispersos de densidad fibroglandular (ACR tipo b).
Se evidencian calcificaciones puntiformes aisladas en ambas mamas.
No se visualizan calcificaciones sospechosas de malignidad.
Imagen nodular con carácter ganglionar, en la región pectoaxilar izquierda.
Sin cambios significativos con respecto a mamografía anterior.
Ecografía mamaria previa informa mamas ecográficamente normales.
CONCLUSIÓN:
- Calcificaciones con caracteres benignos en ambas mamas.
- BI-RADS ® 2 (según la ACR).
RECOMENDACIONES:
- Se sugiere control anual.